Edad: 55 años
Motivo del estudio: Control
Historia familiar: No
Terapia hormonal: T4
FUM: hace 6 años
Hijos: 1
MAMOGRAFÍA DIGITAL BILATERAL CRÁNEO-CAUDAL Y MEDIO LATERAL OBLÍCUAS
NO SE OBSERVAN ALTERACIONES CUTÁNEAS NI DEL MAMELÓN.-
LAS MAMAS SE PRESENTAN HETEROGÉNEAMENTE DENSAS QUE PODRÍA OCULTAR ALGUNOS NÓDULOS PEQUEÑOS (MAMAS TIPO C).-
NO SE OBSERVAN  CALCIFICACIONES SOSPECHOSAS.-
SE VISUALIZAN CALCIFICACIONES PUNTIFORMES AISLADAS EN AMBAS MAMAS.-
IMÁGENES NODULARES CON CARACTERES GANGLIONARES EN AMBAS REGIONES PECTOAXILARES, LAS DEL LADO DERECHO PARCIALMENTE VISUALIZADAS.-
SIN CAMBIOS SIGNIFICATIVOS CON RESPECTO A MAMOGRAFÍAS ANTERIORES REALIZADAS EN EL 2018, 2019 Y 2020.-
CONCLUSIÓN:
- MAMAS CON ÁREAS DENSAS.-
- CALCIFICACIONES CON CARACTERES BENIGNOS EN AMBAS MAMAS.-
- BI-RADS 2 (Según la ACR).-
RECOMENDACIONES:
- SE SUGIERE CORRELACIÓN CON ECOGRAFÍA MAMARIA DEBIDO AL PATRÓN MAMOGRÁFICO.-